Edad: 51 años
Motivo: Control
Historia familiar: No
Terapia hormonal: T4
Última menstruación: hace 3 años
Número de hijos: 5

MAMOGRAFÍA DIGITAL BILATERAL CRÁNEO-CAUDAL Y MEDIO LATERAL OBLÍCUAS
NO SE OBSERVAN ALTERACIONES CUTÁNEAS NI DEL MAMELÓN.
LAS MAMAS ESTÁN COMPUESTAS POR TEJIDO ADIPOSO CASI EN SU TOTALIDAD (MAMAS TIPO A).
NO SE OBSERVAN CALCIFICACIONES SOSPECHOSAS.
SE EVIDENCIAN CALCIFICACIONES ANULARES DIFUSAS, CON CARACTERES DE CALCIFICACIONES CUTÁNEAS, EN AMBAS MAMAS.
IMÁGENES NODULARES CON CARACTERES GANGLIONARES EN AMBAS REGIONES PECTOAXILARES, LAS DEL LADO DERECHO PARCIALMENTE VISUALIZADAS.
SIN CAMBIOS SIGNIFICATIVOS CON RESPECTO A MAMOGRAFÍAS ANTERIORES REALIZADAS EN EL 2018 Y 2020 EN ESTE MISMO SERVICIO.
CONCLUSIÓN:
- CALCIFICACIONES CON CARACTERES BENIGNOS EN AMBAS MAMAS.
- BI-RADS 2 (Según la ACR).
RECOMENDACIONES:
- SE SUGIERE CONTROL MAMOGRÁFICO ANUAL.